Edad: 64 años
Motivo del estudio: Control
Antecedentes familiares: Madre
Tratamiento hormonal: No
FUM: hace 13 años
Hijos: 4
MAMOGRAFÍA DIGITALIZADA BILATERAL CRÁNEO-CAUDAL Y MEDIO LATERAL OBLÍCUAS
No se observan alteraciones cutáneas ni del pezón.
Las mamas se presentan heterogéneamente densas, que podría ocultar algunos nódulos pequeños (ACR tipo c).
Se evidencian calcificaciones vasculares incipientes y puntiformes aisladas en ambas mamas.
No se visualizan calcificaciones sospechosas de malignidad.
Las regiones pectoaxilares abarcadas se presentan libres.
Sin cambios significativos con respecto a mamografía anterior.
CONCLUSIÓN Y VALORACIÓN:
- Mamas con áreas densas.
- Calcificaciones con caracteres benignos en ambas mamas.
- BI-RADS ® 2 (según la ACR).
RECOMENDACIONES:
- Se sugiere correlación con ecografía mamaria debido al patrón mamográfico.